Edad: 57 años
Motivo: Control
Antecedentes familiares: Prima(s)
Terapia hormonal: No
Última menstruación: hace 10 años
Hijos: 2
MAMOGRAFÍA DIGITAL BILATERAL CRÁNEO-CAUDAL Y MEDIO LATERAL OBLÍCUAS
NO SE OBSERVAN ALTERACIONES CUTÁNEAS NI DEL MAMELÓN.
LAS MAMAS ESTÁN COMPUESTAS POR TEJIDO ADIPOSO CASI EN SU TOTALIDAD (TIPO A).
NO SE OBSERVAN CALCIFICACIONES SOSPECHOSAS.
SE VISUALIZAN CALCIFICACIONES PUNTIFORMES AISLADAS EN AMBAS MAMAS.
IMÁGENES NODULARES CON CARACTERES GANGLIONARES, EN AMBAS REGIONES PECTOAXILARES.
SIN CAMBIOS SIGNIFICATIVOS CON RESPECTO A MAMOGRAFÍAS ANTERIORES REALIZADAS EN EL 2019 Y 2021 EN ESTE MISMO SERVICIO.
CONCLUSIÓN:
- CALCIFICACIONES CON CARACTERES BENIGNOS EN AMBAS MAMAS.
- BI-RADS 2 (Según la ACR).
RECOMENDACIONES:
- SE SUGIERE CONTROL MAMOGRÁFICO ANUAL.